EDAD: 66 años
MOTIVO: Control
ANTECEDENTES FAMILIARES: No
TRATAMIENTO HORMONAL: No
FUM: hace 11 años
HIJOS: 3
MAMOGRAFÍA DIGITAL BILATERAL CRÁNEO-CAUDAL Y MEDIO LATERAL OBLÍCUAS
NO SE OBSERVAN ALTERACIONES CUTÁNEAS NI DEL MAMELÓN.
LAS MAMAS ESTÁN COMPUESTAS POR SECTORES DISPERSOS DE DENSIDAD FIBROGLANDULAR (MAMAS TIPO B).
EN EL CSE, PLANO MEDIO DE AMBAS MAMAS, SE VISUALIZAN DOS IMÁGENES OVALADAS, ISODENSAS, CIRCUNSCRITAS, LA DEL LADO DERECHO MIDE 5 MM Y LA DEL IZQUIERDO 3 MM DE DIÁMETROMAYOR, CON CARACTERES DE GANGLIOS LINFÁTICOS INTRAMAMARIOS.
NO SE OBSERVAN CALCIFICACIONES SOSPECHOSAS.
SE EVIDENCIAN CALCIFICACIONES PUNTIFORMES AISLADAS EN AMBAS MAMAS.
IMÁGENES NODULARES CON CARACTERES GANGLIONARES EN AMBAS REGIONES PECTOAXILARES.
SIN CAMBIOS SIGNIFICATIVOS CON RESPECTO A MAMOGRAFÍA ANTERIOR REALIZADA EN FECHA 18-09-19 EN ESTE MISMO SERVICIO.
CONCLUSIÓN:
- IMÁGENES NODULARES CON CARACTERES DE GLI EN AMBAS MAMAS.
- CALCIFICACIONES CON CARACTERES BENIGNOS EN AMBAS MAMAS.
- BI-RADS 2 (Según la ACR).
RECOMENDACIONES:
- SE SUGIERE CONTROL MAMOGRÁFICO ANUAL.